Edad: 48 años
Indicación: Control
Antecedentes familiares: No
Tratamiento hormonal: No
FUM: hace 3 meses
Número de hijos: 2
MAMOGRAFÍA DIGITALIZADA BILATERAL CRÁNEO-CAUDAL Y MEDIO LATERAL OBLÍCUAS
NO SE OBSERVAN ALTERACIONES CUTÁNEAS NI DEL PEZÓN.
LAS MAMAS SE PRESENTAN HETEROGÉNEAMENTE DENSAS QUE PODRÍA OCULTAR ALGUNOS NÓDULOS PEQUEÑOS (MAMAS TIPO C).
NO SE OBSERVAN CALCIFICACIONES SOSPECHOSAS.
SE VISUALIZA UNA CALCIFICACIÓN REDONDEADA AISLADA EN LA MAMA IZQUIERDA.
IMAGEN NODULAR VISUALIZADO PARCIALMENTE, CON CARÁCTER GANGLIONAR, EN LA REGIÓN PECTOAXILAR IZQUIERDA.
CONCLUSIÓN:
- MAMAS CON ÁREAS DENSAS.
- CALCIFICACIÓN CON CARÁCTER BENIGNO EN LA MAMA IZQUIERDA.
ECOGRAFÍA MAMARIA PREVIA INFORMA QUISTES SIMPLES EN AMBAS MAMAS.
- BI-RADS 2 (Según la ACR).
RECOMENDACIONES:
- SE SUGIERE CORRELACIÓN CON ECOGRAFÍA MAMARIA ACTUALIZADA.